Edad: 51 años
Motivo del estudio: Nódulos en ambas mamas
Historia familiar: No
Terapia hormonal: No
Última menstruación: este mes
Número de hijos: 3
MAMOGRAFÍA DIGITAL BILATERAL CRÁNEO-CAUDAL Y MEDIO LATERAL OBLÍCUAS
NO SE OBSERVAN ALTERACIONES CUTÁNEAS NI DEL MAMELÓN.
LAS MAMAS SE PRESENTAN HETEROGÉNEAMENTE DENSAS QUE PODRÍA OCULTAR ALGUNOS NÓDULOS PEQUEÑOS (MAMAS TIPO C).
EN AMBAS MAMAS SE VISUALIZAN VARIAS IMÁGENES NODULARES OVALADAS, HIPERDENSAS, LA MAYORÍA DE ELLAS CIRCUNSCRITAS, LAS DE MAYOR TAMAÑO SE UBICAN, DOS DE ELLAS EN LA UNIÓN DE CUADRANTES EXTERNOS, PLANO MEDIO-POSTERIOR DE LA MAMA DERECHA, LAS CUALES MIDEN 12 Y 15 MM DE DIÁMETRO MAYOR, Y OTRA, EN EL CSE, PLANO ANTERIOR-MEDIO DE LA MAMA IZQUIERDA, DE 25 MM DE DIÁMETRO MAYOR.
NO SE OBSERVAN CALCIFICACIONES SOSPECHOSAS.
SE EVIDENCIAN CALCIFICACIONES PUNTIFORMES AISLADAS EN AMBAS MAMAS.
IMÁGENES NODULARES CON CARACTERES GANGLIONARES EN AMBAS REGIONES PECTOAXILARES.
LAS IMÁGENES NODULARES DESCRITAS EN ESTUDIO ACTUAL NO PRESENTAN CAMBIOS SIGNIFICATIVOS EN RELACIÓN A ÚLTIMA MAMOGRAFÍA RALIZADA EN FECHA 04-08-21.
CONCLUSIÓN:
- MAMAS CON ÁREAS DENSAS.
- IMÁGENES NODULARES DE NATURALEZA A DETERMINAR EN AMBAS MAMAS.
- CALCIFICACIONES CON CARACTERES BENIGNOS EN AMBAS MAMAS.
- BI-RADS 0 (Según la ACR). Requerirá de estudio complementario.
RECOMENDACIONES:
- SE SUGIERE ECOGRAFÍA MAMARIA PARA POSTERIOR RECATEGORIZACIÓN.